Edad: 48 años
Motivo del estudio: Control
Historia familiar: No
Terapia hormonal: No
Última menstruación: hace 1 año
Hijos: 1
MAMOGRAFÍA DIGITAL BILATERAL CRÁNEO-CAUDAL Y MEDIO LATERAL OBLÍCUAS
NO SE OBSERVAN ALTERACIONES CUTÁNEAS NI DEL MAMELÓN.-
LAS MAMAS ESTÁN COMPUESTAS POR SECTORES DISPERSOS DE DENSIDAD FIBROGLANDULAR (MAMAS TIPO B).-
EN EL CSE, PLANO MEDIO DE LA MAMA IZQUIERDA, SE VISUALIZA UN ÁREA DE ASIMETRÍA FOCAL, SUGERENTE DE ESTUDIO COMPLEMENTARIO.-
NO SE OBSERVAN CALCIFICACIONES SOSPECHOSAS.-
SE EVIDENCIAN CALCIFICACIONES PUNTIFORMES AISLADAS EN AMBAS MAMAS.
LAS REGIONES PECTOAXILARES ABARCADAS SE PRESENTAN LIBRES.-
CONCLUSIÓN:
- ÁREA DE DENSIDAD FOCAL ASIMÉTRICA EN MAMA IZQUIERDA.-
- CALCIFICACIONES CON CARACTERES BENIGNOS EN AMBAS MAMAS.-
- BI-RADS 0 (Según la ACR).
RECOMENDACIONES:
- SE SUGIERE ECOGRAFÍA MAMARIA PARA POSTERIOR RECATEGORIZACIÓN.-